EDAD: 56 años
MOTIVO DEL ESTUDIO: Mastectomía izquierda – Control
ANTECEDENTES FAMILIARES: No
TRATAMIENTO HORMONAL: No
ÚLTIMA MENSTRUACIÓN: hace 4 años
MAMOGRAFÍA DIGITALIZADA DERECHA CRÁNEO-CAUDAL, MEDIO LATERAL OBLÍCUA Y LATERAL ESTRICTA
No se observan alteraciones cutáneas ni del pezón.
La mama está compuesta por tejido adiposo casi en su totalidad (mama tipo a).
No se observan calcificaciones sospechosas.
Se visualizan calcificaciones vasculares incipientes.
Imágenes nodulares con caracteres ganglionares en la región pectoaxilar.
CONCLUSIÓN:
- Calcificaciones con caracteres benignos.
- Bi-rads 2 (según la ACR).
RECOMENDACIONES:
- Se sugiere control mamográfico anual.